Edad: 56 años
Motivo del estudio: Control
Antecedentes familiares: No
Tratamiento hormonal: No
FUM: hace 14 años
Número de hijos: 3
MAMOGRAFÍA DIGITALIZADA BILATERAL CRÁNEO-CAUDAL Y MEDIO LATERAL OBLÍCUAS
No se observan alteraciones cutáneas ni del pezón.
Las mamas están compuestas por tejido adiposo casi en su totalidad (mamas tipo a).
En el CSE, plano medio de la mama derecha, se visualiza una imagen nodular ovalada, isodensa y de márgenes mal definidos, de 9 mm de diámetro mayor, ya visualizada en mamografía anterior. Adyacente a la misma, impresiona un área de asimetría focal, la cual requerirá de evaluación complementaria.
No se observan calcificaciones sospechosas.
Se evidencian calcificaciones puntiformes aisladas en ambas mamas y una anular en la mama izquierda.
Imágenes nodulares con caracteres ganglionares en ambas regiones pectoaxilares.
Ambas regiones pectoaxilares prominentes, a expensas de tejido adiposo.
CONCLUSIÓN:
- Imagen nodular de naturaleza a determinar en la mama derecha.
- Área de asimetría focal en la mama derecha.
- Calcificaciones con caracteres benignos en ambas mamas.
- Bi-rads 0 (según la ACR). Requerirá de estudio complementario.
RECOMENDACIONES:
- Se sugiere ecografía mamaria para posterior recategorización.